Edad: 39 años
Motivo del estudio: Control
Antecedentes familiares: No
Terapia hormonal: No
Última menstruación: este mes
Número de hijos: 1

MAMOGRAFÍA DIGITALIZADA BILATERAL CRÁNEO-CAUDAL Y MEDIO LATERAL OBLÍCUAS
No se observan alteraciones cutáneas ni del pezón.
Las mamas se presentan heterogéneamente densas que podría ocultar algunos nódulos pequeños (ACR tipo c).
No se visualizan calcificaciones sospechosas de malignidad.
Imágenes nodulares visualizados parcialmente, con caracteres ganglionares, en ambas regiones pectoaxilares.
No se cuenta con mamografía previa para informe comparativo.
CONCLUSIÓN Y VALORACIÓN:
- Mamas con áreas densas.
Ecografía mamaria practicada en el día de hoy informa formaciones quísticas simples en ambas mamas.
- En confrontación mamográfica y ecográfica, corresponde a BI-RADS ® 2 (según la ACR).
RECOMENDACIONES:
- Se sugiere control ecográfico en un año y control mamográfico según criterio del médico tratante.